Edad: 49 años
Indicación: Primer control
Historia familiar: No
Terapia hormonal: No
Última menstruación: hace 7 meses
Hijos: 2
MAMOGRAFÍA DIGITALIZADA BILATERAL CRÁNEO-CAUDAL Y MEDIO LATERAL OBLÍCUAS
No se observan alteraciones cutáneas. Impresiona pezón umbilicado bilateral.
Las mamas están compuestas por sectores dispersos de densidad fibroglandular (ACR tipo b).
En la unión de cuadrantes, plano medio de la mama izquierda, se observa una pequeña opacidad nodular ovalada, isodensa, circunscrita, de 5 mm de diámetro mayor.
Se evidencian calcificaciones puntiformes aisladas en ambas mamas.
No se visualizan calcificaciones sospechosas de malignidad.
Imágenes nodulares con caracteres ganglionares, en la región pectoaxilar izquierda.
No se cuenta con estudios previos para informe comparativo.
IMPRESIÓN DIAGNÓSTICA Y VALORACIÓN:
- Opacidad nodular, de naturaleza a determinar, en la mama izquierda.
- Calcificaciones con caracteres benignos en ambas mamas.
- BI-RADS ® 0 (según la ACR). Requerirá de estudio complementario.
RECOMENDACIONES:
- Se sugiere ecografía mamaria para posterior recategorización.